Edad: 55 años
Motivo: Mastectomía izquierda por Cancer – Control
Historia familiar: No
Terapia hormonal: No
Última menstruación: hace 10 años
Hijos: 2
MAMOGRAFÍA DIGITAL DERECHA CRÁNEO-CAUDAL, MEDIO LATERAL OBLÍCUA Y LATERAL ESTRICTA
NO SE OBSERVAN ALTERACIONES CUTÁNEAS NI DEL MAMELÓN.-
LA MAMA ESTÁ COMPUESTA POR SECTORES DISPERSOS DE DENSIDAD FIBROGLANDULAR (MAMA TIPO B).-
NO SE OBSERVAN CALCIFICACIONES SOSPECHOSAS.-
SE VISUALIZAN CALCIFICACIONES PUNTIFORMES AISLADAS.-
LA REGIÓN PECTOAXILAR ABARCADA SE PRESENTA LIBRE.-
CONCLUSIÓN:
- MAMA CON ÁREAS DENSAS.-
- CALCIFICACIONES CON CARACTERES BENIGNOS.-
- BI-RADS 2 (Según la ACR).
RECOMENDACIONES:
- SUGERIMOS CORRELACIÓN CON ECOGRAFÍA MAMARIA Y CONTROL ANUAL.-